Edad: 49 años
Motivo: Control
Antecedentes familiares: No
Tratamiento hormonal: No
FUM: este mes
Número de hijos: 3
MAMOGRAFÍA DIGITAL BILATERAL CRÁNEO-CAUDAL Y MEDIO LATERAL OBLÍCUAS
NO SE OBSERVAN ALTERACIONES CUTÁNEAS NI DEL MAMELÓN.-
LAS MAMAS SE PRESENTAN HETEROGÉNEAMENTE DENSAS QUE PODRÍA OCULTAR ALGUNOS NÓDULOS PEQUEÑOS, OBSERVÁNDOSE MAYOR CONFLUENCIA DE TEJIDO GLANDULAR EN AMBOS CUADRANTES SUPEROEXTERNOS (MAMAS TIPO C).-
EN EL CSE, PLANO POSTERIOR DE LA MAMA IZQUIERDA, SE VISUALIZA UN ÁREA DE ASIMETRÍA FOCAL, LA CUAL PODRÍA CORRESPONDER A UNA SUPERPOSICIÓN ESTROMAL Y REQUERIRÁ DE ESTUDIO COMPLEMENTARIO.
NO SE OBSERVAN  CALCIFICACIONES SOSPECHOSAS.-
EN REGIÓN PECTOAXILAR IZQUIERDA SE OBSERVA ESTROMA MAMARIO ESCASO, COMPATIBLE CON MAMA ECTÓPICA.-
IMÁGENES NODULARES CON CARACTERES GANGLIONARES EN AMBAS REGIONES PECTOAXILARES.-
CONCLUSIÓN:
- MAMAS CON ÁREAS DENSAS.-
- ÁREA DE DENSIDAD FOCAL ASIMÉTRICA EN MAMA IZQUIERDA.-
- IMAGEN SUGERENTE DE MAMA AXILAR IZQUIERDA.-
- BI-RADS 0 (Según la ACR). Se requerirá de imágenes adicionales.-
RECOMENDACIONES:
- SE SUGIERE ECOGRAFÍA MAMARIA O CORRELACIÓN CON ESTUDIOS ANTERIORES.-